Edad: 55 años
Indicación: Control
Historia familiar: No
Tratamiento hormonal: No
Última menstruación: hace 3 años
Número de hijos: 1
MAMOGRAFÍA DIGITAL BILATERAL CRÁNEO-CAUDAL Y MEDIO LATERAL OBLÍCUAS
NO SE OBSERVAN ALTERACIONES CUTÁNEAS NI DEL MAMELÓN.
LAS MAMAS ESTÁN COMPUESTAS POR SECTORES DISPERSOS DE DENSIDAD FIBROGLANDULAR (MAMAS TIPO B).
EN EL CII, PLANO POSTERIOR DE LA MAMA DERECHA, SE OBSERVA UNA PEQUEÑA IMAGEN NODULAR OVALADA, ISODENSA, CIRCUNSCRITA, DE 3 MM DE DIÁMETRO MAYOR, CON CARACTERES DE GANGLIO LINFÁTICO INTRAMAMARIO.
NO SE OBSERVAN CALCIFICACIONES SOSPECHOSAS.
SE VISUALIZAN CALCIFICACIONES PUNTIFORMES AISLADAS EN AMBAS MAMAS.
IMÁGENES NODULARES CON CARACTERES GANGLIONARES EN AMBAS REGIONES PECTOAXILARES, ALGUNOS PARCIALMENTE VISUALIZADOS.
CONCLUSIÓN:
- IMAGEN NODULAR CON CARÁCTER DE GLI EN MAMA DERECHA.
- CALCIFICACIONES CON CARACTERES BENIGNOS EN AMBAS MAMAS.
- BI-RADS 2 (Según la ACR).
RECOMENDACIONES:
- SE SUGIERE CORRELACIÓN CON ECOGRAFÍA MAMARIA Y CONTROL ANUAL.